EDAD: 57 años
MOTIVO DEL ESTUDIO: Control
ANTECEDENTES FAMILIARES: No
TERAPIA HORMONAL: No
ÚLTIMA MENSTRUACIÓN: hace 5 años
NÚMERO DE HIJOS: 0

MAMOGRAFÍA DIGITALIZADA BILATERAL CRÁNEO-CAUDAL Y MEDIO LATERAL OBLÍCUAS
No se observan alteraciones cutáneas ni del pezón.
Las mamas se presentan heterogéneamente densas y con patrón micronodular (ACR tipo c).
Se evidencian calcificaciones puntiformes aisladas en ambas mamas.
No se visualizan calcificaciones sospechosas de malignidad.
Imágenes nodulares visualizados parcialmente, con caracteres ganglionares, en la región pectoaxilar derecha.
No se cuenta con estudios previos para informe comparativo.
CONCLUSIÓN Y VALORACIÓN:
- Mamas con áreas densas y patrón micronodular.
- Calcificaciones con caracteres benignos en ambas mamas.
- BI-RADS ® 2 (según la ACR).
RECOMENDACIONES:
- Se sugiere correlación con ecografía mamaria debido al patrón mamográfico.